EDAD: 63 años
INDICACIÓN: Control
HISTORIA FAMILIAR: No
TRATAMIENTO HORMONAL: No
FUM: hace 12 años
NÚMERO DE HIJOS: 2

MAMOGRAFÍA DIGITALIZADA BILATERAL CRÁNEO-CAUDAL Y MEDIO LATERAL OBLÍCUAS
No se observan alteraciones cutáneas ni del pezón.
Las mamas están compuestas por sectores dispersos de densidad fibroglandular (ACR tipo b).
En el CSE, plano medio de la mama izquierda, impresiona una opacidad nodular redondeada, isodensa, circunscrita, de 5 mm de diámetro, con caracteres de ganglio linfático intramamario.
Se evidencian calcificaciones vasculares incipientes en ambas mamas y una calcificación anular en la mama izquierda.
No se visualizan calcificaciones sospechosas de malignidad.
Imágenes nodulares con caracteres ganglionares, en ambas regiones pectoaxilares.
No se cuenta con estudios previos para informe comparativo.
CONCLUSIÓN Y VALORACIÓN:
- Imagen nodular con carácter de GLI en la mama izquierda.
- Calcificaciones con caracteres benignos en ambas mamas.
- BI-RADS ® 2 (según la ACR).
RECOMENDACIONES:
- Se sugiere correlación con ecografía mamaria y control mamográfico anual.